Edad: 42 años
Indicación: Control
Historia familiar: No
Tratamiento hormonal: No
FUM: este mes
Hijos: 2

MAMOGRAFÍA DIGITAL BILATERAL CRÁNEO-CAUDAL Y MEDIO LATERAL OBLÍCUAS
NO SE OBSERVAN ALTERACIONES CUTÁNEAS NI DEL PEZÓN.
LAS MAMAS SON MUY DENSAS, LO QUE DISMINUYE LA SENSIBILIDAD MAMOGRÁFICA (MAMAS TIPO D).
EN AMBAS MAMAS IMPRESIONAN ALGUNAS OPACIDADES NODULARES OVALADAS, ISODENSAS Y DE MÁRGENES OSCURECIDOS, QUE MIDEN ENTRE 4 Y 8 MM DE DIÁMETRO MAYOR.
NO SE OBSERVAN CALCIFICACIONES SOSPECHOSAS.
SE VISUALIZAN CALCIFICACIONES PUNTIFORMES AISLADAS EN AMBAS MAMAS.
IMÁGENES NODULARES CON CARACTERES GANGLIONARES EN AMBAS REGIONES PECTOAXILARES.
SIN CAMBIOS SIGNIFICATIVOS CON RESPECTO A MAMOGRAFÍAS ANTERIORES.
CONCLUSIÓN:
- MAMAS DENSAS.
- CALCIFICACIONES CON CARACTERES BENIGNAS EN AMBAS MAMAS.
- IMÁGENES NODULARES EN AMBAS MAMAS, LAS CUALES SEGÚN ECOGRAFÍA MAMARIA PREVIA CORRESPONDERÍAN A QUISTES SIMPLES.
- BI-RADS 2 (Según la ACR).
RECOMENDACIONES:
- SE SUGIERE CORRELACIÓN CON ECOGRAFÍA MAMARIA ACTUALIZADA Y CONTROL MAMOGRÁFICO ANUAL.